EDAD: 81 años
MOTIVO: Control
ANTECEDENTES FAMILIARES: No
TERAPIA HORMONAL: No
FUM: hace 31 años
NÚMERO DE HIJOS: 5

MAMOGRAFÍA DIGITALIZADA BILATERAL CRÁNEO-CAUDAL Y MEDIO LATERAL OBLÍCUAS
Las mamas se presentan heterogéneamente densas que podría ocultar algunos nódulos pequeños (ACR tipo c).
En el CSE de la mama derecha, impresiona retracción cutánea con área de distorsión de la arquitectura parenquimatosa, a correlacionar con antecedente quirúrgico de la paciente.
Se evidencian calcificaciones vasculares y anulares en ambas mamas.
No se visualizan calcificaciones sospechosas de malignidad.
Imagen nodular visualizado parcialmente, con carácter ganglionar, en la región pectoaxilar izquierda.
Región pectoaxilar izquierda prominente, a expensas de tejido adiposo.
Sin cambios significativos con respecto a mamografía anterior.
IMPRESIÓN DIAGNÓSTICA Y VALORACIÓN:
- Mamas con áreas densas.
- Área de distorsión parenquimatosa en mama derecha, en probable relación a cambios posquirúrgicos.
- Calcificaciones con caracteres benignos en ambas mamas.
- BI-RADS ® 2 (según la ACR).
RECOMENDACIONES:
- Se sugiere correlación con ecografía mamaria y controles según criterio del médico tratante.